EDAD: 57 años
INDICACIÓN: Control
HISTORIA FAMILIAR: No
TERAPIA HORMONAL: No
FUM: hace 6 años
HIJOS: 3
MAMOGRAFÍA DIGITAL BILATERAL CRÁNEO-CAUDAL Y MEDIO LATERAL OBLÍCUAS
NO SE OBSERVAN ALTERACIONES CUTÁNEAS NI DEL MAMELÓN.
LAS MAMAS ESTÁN COMPUESTAS POR SECTORES DISPERSOS DE DENSIDAD FIBROGLANDULAR (MAMAS TIPO B).
EN LA REGIÓN RETROAREOLAR, PLANO ANTERIOR DE LA MAMA IZQUIERDA, SE VISUALIZAN AL MENOS TRES IMÁGENES NODULARES OVALADAS, ISODENSAS, CIRCUNSCRITAS, QUE MIDEN ENTRE 3 Y 8 MM DE DIÁMETRO MAYOR.
NO SE OBSERVAN CALCIFICACIONES SOSPECHOSAS.
SE EVIDENCIAN CALCIFICACIONES PUNTIFORMES AISLADAS EN AMBAS MAMAS.
IMÁGENES NODULARES CON CARACTERES GANGLIONARES EN AMBAS REGIONES PECTOAXILARES.
CONCLUSIÓN:
- IMÁGENES NODULARES DE NATURALEZA A DETERMINAR EN MAMA IZQUIERDA.
- CALCIFICACIONES CON CARACTERES BENIGNOS EN AMBAS MAMAS.
- BI-RADS 0 (Según la ACR). Requerirá de estudio complementario.
RECOMENDACIONES:
- SE SUGIERE ECOGRAFÍA MAMARIA PARA POSTERIOR RECATEGORIZACIÓN.